EDAD: 32 años
MOTIVO: Primer control
ANTECEDENTES FAMILIARES: No
TRATAMIENTO HORMONAL: No
ÚLTIMA MENSTRUACIÓN: el mes pasado
NÚMERO DE HIJOS: 3
MAMOGRAFÍA DIGITAL BILATERAL CRÁNEO-CAUDAL Y MEDIO LATERAL OBLÍCUAS
NO SE OBSERVAN ALTERACIONES CUTÁNEAS NI DEL MAMELÓN.-
LAS MAMAS ESTÁN COMPUESTAS POR SECTORES DISPERSOS DE DENSIDAD FIBROGLANDULAR (MAMAS TIPO B).
NO SE OBSERVAN CALCIFICACIONES SOSPECHOSAS.-
IMÁGENES NODULARES CON CARACTERES GANGLIONARES DE ASPECTO HABITUAL, EN AMBAS REGIONES PECTOAXILARES.-
CONCLUSIÓN:
- MAMOGRAFÍA DENTRO DE LOS PARÁMETROS NORMALES PARA LA EDAD DE LA PACIENTE.-
- BI-RADS 1 (Según la ACR).
RECOMENDACIONES:
- SE SUGIERE CORRELACIÓN CON ECOGRAFÍA MAMARIA Y CONTROLES SEGÚN CRITERIO DEL MÉDICO TRATANTE.-